Edad: 68 años
Indicación: Mastectomía derecha por Cancer hace 2 años + reconstrucción
Antecedentes familiares: No
Tratamiento hormonal: Tamoxifeno
FUM: hace 15 años
Hijos: 5
MAMOGRAFÍA DIGITALIZADA BILATERAL CRÁNEO-CAUDAL Y MEDIO LATERAL OBLÍCUAS
Mamas asimétricas, siendo la de menor tamaño la del lado derecho.
Las mamas están compuestas por tejido adiposo casi en su totalidad (ACR tipo a).
En la mama derecha, llama la atención retracción cutánea con distorsión de la arquitectura parenquimatosa, a correlacionar con antecedente quirúrgico de la paciente.
Se evidencian calcificaciones vasculares en la mama izquierda.
No se visualizan calcificaciones sospechosas de malignidad.
Imágenes nodulares con caracteres ganglionares, en la región pectoaxilar izquierda.
Sin cambios significativos con respecto a mamografía anterior.
CONCLUSIÓN Y VALORACIÓN:
- Área de distorsión parenquimatosa en mama derecha, en probable relación a cambios posquirúrgicos y en correlación con hallazgo ecográfico.
- Calcificaciones con caracteres benignos en la mama izquierda.
- BI-RADS ® 2 (según la ACR).
RECOMENDACIONES:
- Se sugiere control anual.